Edad: 57 años
Indicación: Control
Antecedentes familiares: No
Terapia hormonal: No
Última menstruación: el mes pasado
Número de hijos: 4

MAMOGRAFÍA DIGITALIZADA BILATERAL CRÁNEO-CAUDAL Y MEDIO LATERAL OBLÍCUAS
No se observan alteraciones cutáneas ni del pezón.
Las mamas están compuestas por sectores dispersos de densidad fibroglandular (ACR tipo b).
Se evidencian calcificaciones puntiformes aisladas en ambas mamas.
No se visualizan calcificaciones sospechosas de malignidad.
Imágenes nodulares con caracteres ganglionares, en ambas regiones pectoaxilares.
Regiones pectoaxilares prominentes, a expensas de tejido adiposo.
Sin cambios significativos con respecto a mamografía anterior.
Ecografía mamaria con la que contamos informa mamas ecográficamente normales.
CONCLUSIÓN Y VALORACIÓN:
- Calcificaciones con caracteres benignos en ambas mamas.
- BI-RADS ® 2 (según la ACR).
RECOMENDACIONES:
- Se sugiere correlación con ecografía mamaria actualizada y control mamográfico anual.